Edad: 47 años
Motivo del estudio: Primer control mamográfico
Antecedentes familiares: No
Terapia hormonal: No
FUM: hace 8 meses
Hijos: 1

MAMOGRAFÍA DIGITALIZADA BILATERAL CRÁNEO-CAUDAL Y MEDIO LATERAL OBLÍCUAS
No se observan alteraciones cutáneas ni del pezón.
Las mamas se presentan heterogéneamente densas que podría ocultar algunos nódulos pequeños (ACR tipo c).
En ambas mamas impresionan algunas opacidades nodulares ovaladas, isodensas y de márgenes oscurecidos, que miden entre 3 y 5 mm de diámetro mayor.
No se visualizan calcificaciones sospechosas de malignidad.
Se evidencian calcificaciones puntiformes aisladas en ambas mamas.
Imágenes nodulares visualizados parcialmente, con caracteres ganglionares, en la región pectoaxilar derecha.
No contamos con estudios previos para informe comparativo.
CONCLUSIÓN Y VALORACIÓN:
- Mamas con áreas densas.
- Opacidades nodulares de naturaleza a determinar en ambas mamas.
- Calcificaciones con caracteres benignos en ambas mamas.
- BI-RADS ® 0 (según la ACR).
RECOMENDACIONES:
- Se sugiere correlación con ecografía mamaria debido al patrón mamográfico.